EDAD: 54 años
MOTIVO DEL ESTUDIO: Reducción mamaria bilateral
HISTORIA FAMILIAR: No
TRATAMIENTO HORMONAL: No
FUM: hace 10 años
NÚMERO DE HIJOS: 1
MAMOGRAFÍA DIGITAL BILATERAL CRÁNEO-CAUDAL Y MEDIO LATERAL OBLÍCUAS
EN REGIÓN PERIAREOLAR Y CUANDRANTE INFEROINTERNO DE AMBAS MAMAS SE OBSERVA RETRACCIÓN CUTÁNEA Y DISTORSIÓN DE LA ARQUITECTURA PARENQUIMATOSA, A CORRELACIONAR CON ANTECEDENTE QUIRÚRGICO DE LA PACIENTE.
LAS MAMAS SE PRESENTAN HETEROGÉNEAMENTE DENSAS, QUE PODRÍAN OCULTAR ALGUNOS NÓDULOS PEQUEÑOS (MAMAS TIPO C).
NO SE OBSERVAN CALCIFICACIONES SOSPECHOSAS.
SE EVIDENCIAN CALCIFICACIONES VASCULARES INCIPIENTES Y CUTÁNEAS EN AMBAS MAMAS.
IMÁGENES NODULARES CON CARACTERES GANGLIONARES EN AMBAS REGIONES PECTOAXILARES.
SIN CAMBIOS SIGNIFICATIVOS CON RESPECTO A MAMOGRAFÍA ANTERIOR.
CONCLUSIÓN:
-   MAMAS CON ÁREAS DENSAS.
- ÁREAS DE DISTORSIÓN PARENQUIMATOSA EN AMBAS MAMAS, EN PROBABLE RELACIÓN A CAMBIOS POSQUIRÚRGICOS.
-   CALCIFICACIONES CON CARACTERES BENIGNOS EN AMBAS MAMAS.
- BI-RADS 2 (Según la ACR).
RECOMENDACIONES:
- SE SUGIERE CORRELACIÓN CON ECOGRAFÍA MAMARIA DEBIDO EL PATRÓN MAMOGRÁFICO Y CONTROL MAMOGRÁFICO ANUAL.